EDAD: 63 años
MOTIVO: Mastodinia
ANTECEDENTES FAMILIARES: Prima(s)
TERAPIA HORMONAL: No
FUM: hace 21 años
HIJOS: 3
MAMOGRAFÍA DIGITALIZADA BILATERAL CRÁNEO-CAUDAL Y MEDIO LATERAL OBLÍCUAS
No se observan alteraciones cutáneas ni del pezón.
Las mamas se presentan heterogéneamente densas en ambas regiones retroareolares, que podría ocultar algunos nódulos pequeños, el resto de las dos mamas se compone de sectores dispersos de densidad fibroglandular (ACR tipo c).
No se observan calcificaciones sospechosas.
Se visualizan calcificaciones vasculares en ambas mamas y una anular en la mama izquierda.
Imágenes nodulares con caracteres ganglionares en ambas regiones pectoaxilares.
CONCLUSIÓN:
- Mamas con áreas densas.
- Calcificaciones con caracteres benignos en ambas mamas.
- BI-RADS ® 2 (según la ACR).
RECOMENDACIONES:
- Se sugiere correlación con ecografía mamaria debido al patrón mamográfico y control mamográfico anual.